Edad: 37 años
Motivo del estudio: Control
Historia familiar: Tía(s)
Terapia hormonal: No
FUM: este mes
Hijos: 2
MAMOGRAFÍA DIGITAL BILATERAL CRÁNEO-CAUDAL Y MEDIO LATERAL OBLÍCUAS
NO SE OBSERVAN ALTERACIONES CUTÁNEAS NI DEL MAMELÓN.
LAS MAMAS SE PRESENTAN HETEROGÉNEAMENTE DENSAS QUE PODRÍAN OCULTAR ALGUNOS NÓDULOS PEQUEÑOS (MAMAS TIPO C).
NO SE OBSERVAN CALCIFICACIONES SOSPECHOSAS.
IMÁGENES NODULARES VISUALIZADOS PARCIALMENTE, CON CARACTERES GANGLIONARES, EN AMBAS REGIONES PECTOAXILARES.
SIN CAMBIOS SIGNIFICATIVOS CON RESPECTO A MAMOGRAFÍA ANTERIOR REALIZADA EN FECHA 25-01-17.
CONCLUSIÓN:
- MAMAS CON ÁREAS DENSAS.
- BI-RADS 1 (Según la ACR).
RECOMENDACIONES:
- SE SUGIERE CORRELACIÓN CON ECOGRAFÍA MAMARIA DEBIDO AL PATRÓN MAMOGRÁFICO.